EDAD: 84 años
MOTIVO: Mastectomía derecha - Control
ANTECEDENTES FAMILIARES: No
TERAPIA HORMONAL: No
ÚLTIMA MENSTRUACIÓN: hace 30 años
NÚMERO DE HIJOS: 2
MAMOGRAFÍA DIGITAL IZQUIERDA CRÁNEO-CAUDAL Y MEDIO LATERAL OBLÍCUA
NO SE OBSERVAN ALTERACIONES CUTÁNEAS NI DEL PEZÓN.
LA MAMA SE PRESENTA HETEROGÉNEAMENTE DENSA, LO QUE PODRÍA OCULTAR ALGUNOS NÓDULOS PEQUEÑOS (MAMA TIPO C).
SE VISUALIZAN ALGUNAS OPACIDADES NODULARES OVALADA, ISODENSAS Y DE MÁRGENES OSCURECIDOS, QUE MIDEN ENTRE 3 Y 6 MM DE DIÁMETRO MAYOR.
NO SE OBSERVAN CALCIFICACIONES SOSPECHOSAS.
SE EVIDENCIAN CALCIFICACIONES VASCULARES INCIPIENTES.
LA REGIÓN PECTOAXILAR ABARCADA SE PRESENTA LIBRE.
CONCLUSIÓN:
- MAMA CON ÁREAS DENSAS.
- OPACIDADES NODULARES DE NATURALEZA A DETERMINAR.
- CALCIFICACIONES CON CARACTERES BENIGNOS.
- BI-RADS 0 (Según la ACR). Requerirá de estudio complementario.
RECOMENDACIONES:
- SUGERIMOS ECOGRAFÍA MAMARIA PARA POSTERIOR RECATEGORIZACIÓN Y CONTROLES SEGÚN CRITERIO DEL MÉDICO TRATANTE.